EDAD: 68 años
INDICACIÓN: Control
ANTECEDENTES FAMILIARES: No
TRATAMIENTO HORMONAL: No
FUM: hace 16 años
HIJOS: 2

MAMOGRAFÍA DIGITALIZADA BILATERAL CRÁNEO-CAUDAL Y MEDIO LATERAL OBLÍCUAS
No se observan alteraciones cutáneas ni del pezón.
Las mamas están compuestas por sectores dispersos de densidad fibroglandular, observándose mayor confluencia estromal en ambas regiones retroareolares (tipo b).
No se observan calcificaciones sospechosas.
Se visualizan calcificaciones vasculares incipientes y puntiformes aisladas en ambas mamas.
Imágenes nodulares con caracteres ganglionares, en ambas regiones pectoaxilares.
Sin cambios significativos con respecto a mamografía anterior.
CONCLUSIÓN:
- Calcificaciones con caracteres benignos en ambas mamas.
- Bi-rads 2 (según la ACR).
RECOMENDACIONES:
- Se sugiere control anual.